EDAD: 46 años
INDICACIÓN: Control
HISTORIA FAMILIAR: No
TRATAMIENTO HORMONAL: No
FUM: este mes
NÚMERO DE HIJOS: 2
MAMOGRAFÍA DIGITAL BILATERAL CRÁNEO-CAUDAL Y MEDIO LATERAL OBLÍCUAS
NO SE OBSERVAN ALTERACIONES CUTÁNEAS NI DEL MAMELÓN.
LAS MAMAS SON MUY DENSAS, LO QUE DISMINUYE LA SENSIBILIDAD MAMOGRÁFICA (MAMAS TIPO D).
EN EL PLANO MEDIO DE LA MAMA IZQUIERDA, CSE Y CII, SE OBSERVAN CALCIFICACIONES CON TENDENCIA A LA AGRUPACIÓN, LAS CUALES REQUERIRÁN DE INCIDENCIAS COMPLEMENTARIAS MAGNIFICADAS.
SE VISUALIZAN CALCIFICACIONES REDONDEADAS Y PUNTIFORMES AISLADAS EN AMBAS MAMAS.
PEQUEÑAS IMÁGENES NODULARES CON CARACTERES GANGLIONARES, EN AMBAS REGIONES PECTOAXILARES.
CONCLUSIÓN:
- MAMAS DENSAS.
- CALCIFICACIONES SOSPECHOSAS EN MAMA IZQUIERDA.
- BI-RADS 0 (Según la ACR). Requerirá de estudios complementarios.
RECOMENDACIONES:
- SE SUGIERE ECOGRAFÍA MAMARIA DEBIDO AL PATRÓN MAMOGRÁFICO E INCIDENCIAS CON MAGNIFICACIÓN DE LA MAMA IZQUIERDA PARA UNA MEJOR CARACTERIZACIÓN DE LAS CALCIFICACIONES Y POSTERIOR RECATEGORIZACIÓN.